Edad: 48 años
Motivo del estudio: Primer control mamográfico
Antecedentes familiares: No
Terapia hormonal: No
FUM: este mes
Número de hijos: 2

MAMOGRAFÍA DIGITALIZADA BILATERAL CRÁNEO-CAUDAL Y MEDIO LATERAL OBLÍCUAS
NO SE OBSERVAN ALTERACIONES CUTÁNEAS NI DEL PEZÓN.
LAS MAMAS SE PRESENTAN HETEROGÉNEAMENTE DENSAS QUE PODRÍA OCULTAR ALGUNOS NÓDULOS PEQUEÑOS (MAMAS TIPO C).
EN EL CSE, PLANO POSTERIOR DE LA MAMA IZQUIERDA, MEJOR VISUALIZADO EN LA INCIDENCIA MLO, SE EVIDENCIA UNA IMAGEN NODULAR OVALADA, HIPERDENSA Y DE MÁRGENES OSCURECIDOS, DE 14 MM DE DIÁMETRO MAYOR, LA CUAL REQUERIRÁ DE EVALUACIÓN ECOGRÁFICA.
NO SE OBSERVAN CALCIFICACIONES SOSPECHOSAS.
IMAGEN NODULAR VISUALIZADO PARCIALMENTE, CON CARÁCTER GANGLIONAR, EN LA REGIÓN PECTOAXILAR IZQUIERDA.
CONCLUSIÓN:
- MAMAS CON ÁREAS DENSAS.
- IMAGEN NODULAR DE NATURALEZA A DETERMINAR EN LA MAMA IZQUIERDA.
- BI-RADS 0 (Según la ACR). Requerirá de estudio complementario.
RECOMENDACIONES:
- SE SUGIERE ECOGRAFÍA MAMARIA PARA POSTERIOR RECATEGORIZACIÓN.